EDAD: 47 años
MOTIVO DEL ESTUDIO: Control
HISTORIA FAMILIAR: No
TRATAMIENTO HORMONAL: No
FUM: este mes
HIJOS: 1
MAMOGRAFÍA DIGITAL BILATERAL CRÁNEO-CAUDAL Y MEDIO LATERAL OBLÍCUAS
NO SE OBSERVAN ALTERACIONES CUTÁNEAS NI DEL MAMELÓN.
LAS MAMAS SE PRESENTAN HETEROGÉNEAMENTE DENSAS QUE PODRÍA OCULTAR ALGUNOS NÓDULOS PEQUEÑOS (MAMAS TIPO C).
EN AMBAS MAMAS SE VISUALIZAN VARIAS IMÁGENES NODULARES OVALADAS, ISODENSAS, ALGUNAS CIRCUNSCRITAS Y OTRAS DE MÁRGENES OSCURECIDOS, LA DE MAYOR TAMAÑO SE UBICA EN LA UNIÓN DE CUADRANTES, PLANO MEDIO DE LA MAMA IZQUIERDA, Y MIDE 20 MM DE DIÁMETRO MAYOR.
NO SE OBSERVAN CALCIFICACIONES SOSPECHOSAS.
SE EVIDENCIAN CALCIFICACIONES PUNTIFORMES AISLADAS EN AMBAS MAMAS.
IMÁGENES NODULARES CON CARACTERES GANGLIONARES EN AMBAS REGIONES PECTOAXILARES.
CONCLUSIÓN:
- MAMAS CON ÁREAS DENSAS.
- IMÁGENES NODULARES DE NATURALEZA A DETERMINAR EN AMBAS MAMAS.
- CALCIFICACIONES CON CARACTERES BENIGNOS EN AMBAS MAMAS.
- BI-RADS 0 (Según la ACR). Requerirá de estudio complementario.
RECOMENDACIONES:
- SE SUGIERE ECOGRAFÍA MAMARIA PARA POSTERIOR RECATEGORIZACIÓN.